Edad: 51 años
Motivo del estudio: Control
Historia familiar: No
Terapia hormonal: No
FUM: hace 1 año
Hijos: 4
MAMOGRAFÍA DIGITAL BILATERAL CRÁNEO-CAUDAL Y MEDIO LATERAL OBLÍCUAS
NO SE OBSERVAN ALTERACIONES CUTÁNEAS NI DEL MAMELÓN.
LAS MAMAS ESTÁN COMPUESTAS POR SECTORES DISPERSOS DE DENSIDAD FIBROGLANDULAR (MAMAS TIPO B).
EN EL CSE, PLANO MEDIO DE LA MAMA DERECHA, SE VISUALIZA UNA IMAGEN NODULAR OVALADA, ISODENSA, CIRCUNSCRIPTA, DE 5 MM DE DIÁMETRO MAYOR, CON CARACTERES DE GANGLIO LINFÁTICO INTRAMAMARIO.
NO SE OBSERVAN CALCIFICACIONES SOSPECHOSAS.
SE EVIDENCIAN CALCIFICACIONES VASCULARES INCIPIENTES EN LA MAMA DERECHA Y PUNTIFORMES AISLADAS EN AMBAS MAMAS.
IMÁGENES NODULARES CON CARACTERES GANGLIONARES EN LA REGIÓN PECTOAXILAR IZQUIERDA.
SIN CAMBIOS SIGNIFICATIVOS CON RESPECTO A MAMOGRAFÍA ANTERIOR REALIZADA EL 27-02-20 EN ESTE MISMO SERVICIO.
CONCLUSIÓN:
- IMAGEN NODULAR CON CARÁCTER DE GLI EN MAMA DERECHA.
- CALCIFICACIONES CON CARACTERES BENIGNOS EN AMBAS MAMAS.
- BI-RADS 2 (Según la ACR).
RECOMENDACIONES:
- SE SUGIERE CONTROL MAMOGRÁFICO ANUAL.